Edad: 53 años
Indicación: Control
Antecedentes familiares: No
Tratamiento hormonal: No
Última menstruación: hace 3 años
Número de hijos: 5

MAMOGRAFÍA DIGITAL BILATERAL CRÁNEO-CAUDAL Y MEDIO LATERAL OBLÍCUAS
NO SE OBSERVAN ALTERACIONES CUTÁNEAS NI DEL MAMELÓN.
LAS MAMAS ESTÁN COMPUESTAS POR SECTORES DISPERSOS DE DENSIDAD FIBROGLANDULAR (TIPO B).
NO SE OBSERVAN CALCIFICACIONES SOSPECHOSAS.
SE VISUALIZAN CALCIFICACIONES PUNTIFORMES AISLADAS EN AMBAS MAMAS.
IMÁGENES NODULARES CON CARACTERES GANGLIONARES EN AMBAS REGIONES PECTOAXILARES.
CONCLUSIÓN:
- CALCIFICACIONES CON CARACTERES BENIGNOS EN AMBAS MAMAS.
- BI-RADS 2 (Según la ACR).
RECOMENDACIONES:
- SE SUGIERE CONTROL ANUAL.